Edad: 73 años
Motivo del estudio: Control
Historia familiar: No
Terapia hormonal: No
Última menstruación: hace 25 años
Número de hijos: 3
MAMOGRAFÍA DIGITALIZADA BILATERAL CRÁNEO-CAUDAL Y MEDIO LATERAL OBLÍCUAS
No se observan alteraciones cutáneas ni del pezón.
Las mamas están compuestas por tejido adiposo casi en su totalidad (ACR tipo a).
Se evidencian calcificaciones vasculares incipientes en ambas mamas.
No se visualizan calcificaciones sospechosas de malignidad.
Las regiones pectoaxilares abarcadas se presentan libres.
Regiones pectoaxilares ligeramente prominentes, a expensas de tejido adiposo.
No se cuenta con estudios previos para informe comparativo.
IMPRESIÓN DIAGNÓSTICA Y VALORACIÓN:
- Calcificaciones con caracteres benignos en ambas mamas.
- BI-RADS ® 2 (según la ACR).
RECOMENDACIONES:
- Se sugiere control mamográfico anual.